Edad: 67 años
Indicación: Control
Antecedentes familiares: Hermana(s)
Terapia hormonal: T4
Última menstruación: hace 31 años
Hijos: 2
MAMOGRAFÍA DIGITALIZADA BILATERAL CRÁNEO-CAUDAL Y MEDIO LATERAL OBLÍCUAS
No se observan alteraciones cutáneas ni del pezón.
Las mamas están compuestas por sectores dispersos de densidad fibroglandular, observándose mayor confluencia estromal en ambas regiones retroareolares (tipo b).
No se visualizan calcificaciones sospechosas.
Se evidencian calcificaciones puntiformes aisladas en ambas mamas y una redondeada en la mama derecha.
En la región pectoaxilar derecha, impresiona estroma mamario, compatible con mama supernumeraria Tipo IV (clasificación de Kajava).
Imágenes nodulares con caracteres ganglionares, en ambas regiones pectoaxilares.
Sin cambios significativos con respecto a mamografía anterior.
CONCLUSIÓN:
- Calcificaciones con caracteres benignos en ambas mamas.
- Imagen compatible con mama axilar derecha.
- BI-RADS ® 2 (según la ACR).
RECOMENDACIONES:
- Se sugiere control mamográfico anual.